EDAD: 48 años
MOTIVO: Control
ANTECEDENTES FAMILIARES: Tía(s)
TRATAMIENTO HORMONAL: No
ÚLTIMA MENSTRUACIÓN: el mes pasado
HIJOS: 0
MAMOGRAFÍA DIGITALIZADA BILATERAL CRÁNEO-CAUDAL Y MEDIO LATERAL OBLÍCUAS
NO SE OBSERVAN ALTERACIONES CUTÁNEAS NI DEL PEZÓN.
LAS MAMAS ESTÁN COMPUESTAS POR SECTORES DISPERSOS DE DENSIDAD FIBROGLANDULAR (MAMAS TIPO B).
NO SE OBSERVAN CALCIFICACIONES SOSPECHOSAS.
SE VISUALIZAN CALCIFICACIONES REDONDEADAS AISLADAS EN AMBAS MAMAS.
IMÁGENES NODULARES CON CARACTERES GANGLIONARES, EN AMBAS REGIONES PECTOAXILARES.
AMBAS REGIONES PECTOAXILARES LIGERAMENTE PROMINENTES, A EXPENSAS DE TEJIDO ADIPOSO.
CONCLUSIÓN:
- CALCIFICACIONES CON CARACTERES BENIGNOS EN AMBAS MAMAS.
- BI-RADS 2 (Según la ACR).
RECOMENDACIONES:
- SE SUGIERE CORRELACIÓN CON ECOGRAFÍA MAMARIA Y CONTROL MAMOGRÁFICO ANUAL.